Edad: 40 años
Motivo del estudio: Nódulo en mama derecha
Historia familiar: No
Tratamiento hormonal: No
FUM: este mes
Número de hijos: 4

MAMOGRAFÍA DIGITALIZADA BILATERAL CRÁNEO-CAUDAL Y MEDIO LATERAL OBLÍCUAS
NO SE OBSERVAN ALTERACIONES CUTÁNEAS NI DEL PEZÓN.
LAS MAMAS SE PRESENTAN HETEROGÉNEAMENTE DENSAS QUE PODRÍA OCULTAR ALGUNOS NÓDULOS PEQUEÑOS (MAMAS TIPO C).
NO SE OBSERVAN CALCIFICACIONES SOSPECHOSAS.
SE VISUALIZAN CALCIFICACIONES AISLADAS CON CARACTERES DE BENIGNIDAD EN AMBAS MAMAS.
IMÁGENES NODULARES CON CARACTERES GANGLIONARES EN AMBAS REGIONES PECTOAXILARES.
SIN CAMBIOS SIGNIFICATIVOS CON RESPECTO A MAMOGRAFÍA ANTERIOR.
CONCLUSIÓN:
- MAMAS CON ÁREAS DENSAS.
- CALCIFICACIONES CON CARACTERES BENIGNOS EN AMBAS MAMAS.
ÚLTIMA ECOGRAFÍA MAMARIA PRACTICADA INFORMA FORMACIONES NODULARES SÓLIDAS EN AMBAS MAMAS Y QUÍSTICA EN LA MAMA IZQUIERDA. BI-RADS 0 (Según la ACR).
RECOMENDACIONES:
- SE SUGIERE CORRELACIÓN CON ECOGRAFÍA MAMARIA ACTUALIZADA DEBIDO AL ANTECEDENTE DE LA PACIENTE Y CONTROL MAMOGRÁFICO ANUAL.